Edad: 60 años
Indicación: Control
Antecedentes familiares: No
Tratamiento hormonal: No
FUM: hace 8 años
Hijos: 2
MAMOGRAFÍA DIGITAL BILATERAL CRÁNEO-CAUDAL Y MEDIO LATERAL OBLÍCUAS
NO SE OBSERVAN ALTERACIONES CUTÁNEAS NI DEL MAMELÓN.-
LAS MAMAS ESTÁN COMPUESTAS POR SECTORES DISPERSOS DE DENSIDAD FIBROGLANDULAR (MAMAS TIPO B).
NO SE OBSERVAN CALCIFICACIONES SOSPECHOSAS.-
SE VISUALIZAN CALCIFICACIONES PUNTIFORMES AISLADAS EN AMBAS MAMAS.-
IMÁGENES NODULARES CON CARACTERES GANGLIONARES, EN AMBAS REGIONES PECTOAXILARES.-
CONCLUSIÓN:
- CALCIFICACIONES CON CARACTERES BENIGNOS EN AMBAS MAMAS.-
- BI-RADS 2 (Según la ACR)-.
RECOMENDACIONES:
- SE SUGIERE CORRELACIÓN CON ECOGRAFÍA MAMARIA Y CONTROL ANUAL.-